Edad: 50 años
Motivo del estudio: Control
Antecedentes familiares: No
Terapia hormonal: No
FUM: hace 2 años
Número de hijos: 2

MAMOGRAFÍA DIGITALIZADA BILATERAL CRÁNEO-CAUDAL Y MEDIO LATERAL OBLÍCUAS
No se observan alteraciones cutáneas ni del pezón.
Las mamas se presentan heterogéneamente densas que podrían ocultar algunos nódulos pequeños (mamas tipo c).
No se observan calcificaciones sospechosas.
Se visualizan calcificaciones vasculares incipientes y redondeadas aisladas en ambas mamas.
Imágenes nodulares con caracteres ganglionares en la región pectoaxilar izquierda.
En estudio actual se evidencia una ligera disminución de la densidad mamaria, en relación a mamografía anterior.
CONCLUSIÓN:
- Mamas con áreas densas.
- Calcificaciones con caracteres benignos en ambas mamas.
- Bi-rads 2 (según la ACR).
RECOMENDACIONES:
- Se sugiere correlación con ecografía mamaria debido al patrón mamográfico.